Edad: 62 años
Motivo del estudio: Control
Historia familiar: No
Terapia hormonal: No
Última menstruación: hace 10 años
MAMOGRAFÍA DIGITAL BILATERAL CRÁNEO-CAUDAL Y MEDIO LATERAL OBLÍCUAS
NO SE OBSERVAN ALTERACIONES CUTÁNEAS. IMPRESIONA PEZÓN UMBILICADO BILATERAL.
LAS MAMAS ESTÁN COMPUESTAS POR TEJIDO ADIPOSO CASI EN SU TOTALIDAD (MAMAS TIPO A).
NO SE OBSERVAN CALCIFICACIONES SOSPECHOSAS.
SE EVIDENCIAN CALCIFICACIONES PUNTIFORMES AISLADAS EN AMBAS MAMAS.
EN LA REGIÓN PECTOAXILAR IZQUIERDA SE OBSERVA ESTROMA MAMARIO ESCASO, COMPATIBLE CON MAMA ECTÓPICA.
IMÁGENES NODULARES CON CARACTERES GANGLIONARES, EN AMBAS REGIONES PECTOAXILARES.
CONCLUSIÓN:
- CALCIFICACIONES CON CARACTERES BENIGNOS EN AMBAS MAMAS.
- IMAGEN SUGERENTE DE MAMA AXILAR IZQUIERDA.
- BI-RADS 2 (Según la ACR).
RECOMENDACIONES:
- SE SUGIERE CONTROL ANUAL.